EDAD: 54 años
INDICACIÓN: Control
HISTORIA FAMILIAR: No
TERAPIA HORMONAL: No
FUM: hace 8 años
HIJOS: 3
MAMOGRAFÍA DIGITAL BILATERAL CRÁNEO-CAUDAL Y MEDIO LATERAL OBLÍCUAS
NO SE OBSERVAN ALTERACIONES CUTÁNEAS NI DEL MAMELÓN.-
LAS MAMAS ESTÁN COMPUESTAS POR SECTORES DISPERSOS DE DENSIDAD FIBROGLANDULAR (MAMAS TIPO B).
NO SE OBSERVAN CALCIFICACIONES SOSPECHOSAS.-
IMÁGENES NODULARES VISUALIZADOS PARCIALMENTE, CON CARACTERES GANGLIONARES, EN LA REGIÓN PECTOAXILAR IZQUIERDA.-
CONCLUSIÓN:
- MAMOGRAFÍA DENTRO DE LOS PARÁMETROS NORMALES PARA LA EDAD DE LA PACIENTE.-
- BI-RADS 1 (Según la ACR).
RECOMENDACIONES:
- SE SUGIERE CONTROL ANUAL.-